EDAD: 56 años
MOTIVO: Control
ANTECEDENTES FAMILIARES: No
TERAPIA HORMONAL: No
ÚLTIMA MENSTRUACIÓN: hace 3 años
HIJOS: 4
MAMOGRAFÍA DIGITAL BILATERAL CRÁNEO-CAUDAL Y MEDIO LATERAL OBLÍCUAS
NO SE OBSERVAN ALTERACIONES CUTÁNEAS. PEZÓN UMBILICADO IZQUIERDO.
LAS MAMAS ESTÁN COMPUESTAS POR SECTORES DISPERSOS DE DENSIDAD FIBROGLANDULAR (TIPO B).
NO SE OBSERVAN CALCIFICACIONES SOSPECHOSAS.
SE EVIDENCIAN CALCIFICACIONES PUNTIFORMES AISLADAS EN AMBAS MAMAS.
IMÁGENES NODULARES CON CARACTERES GANGLIONARES, EN AMBAS REGIONES PECTOAXILARES.
SIN CAMBIOS SIGNIFICATIVOS CON RESPECTO A MAMOGRAFÍAS ANTERIORES REALIZADAS EN EL 2018 Y 2020 EN ESTE MISMO SERVICIO.
CONCLUSIÓN:
- CALCIFICACIONES CON CARACTERES BENIGNOS EN AMBAS MAMAS.
- BI-RADS 2 (Según la ACR).
RECOMENDACIONES:
- SE SUGIERE CORRELACIÓN CON ECOGRAFÍA MAMARIA Y CONTROL MAMOGRÁFICO ANUAL.